Edad: 47 años
Motivo del estudio: Control
Historia familiar: No
Terapia hormonal: No
Última menstruación: este mes
Número de hijos: 3

MAMOGRAFÍA DIGITALIZADA BILATERAL CRÁNEO-CAUDAL Y MEDIO LATERAL OBLÍCUAS
No se observan alteraciones cutáneas ni del pezón.
Las mamas están compuestas por tejido adiposo casi en su totalidad (ACR tipo a).
No se observan calcificaciones sospechosas.
Se evidencian calcificaciones puntiformes aisladas en ambas mamas.
Imágenes nodulares con caracteres ganglionares, en ambas regiones pectoaxilares.
Regiones pectoaxilares prominentes, a expensas de tejido adiposo.
CONCLUSIÓN:
- Calcificaciones con caracteres benignos en ambas mamas.
- BI-RADS ® 2 (según la ACR).
RECOMENDACIONES:
- Se sugiere control anual.